EDAD: 55 años
INDICACIÓN: Control
HISTORIA FAMILIAR: No
TRATAMIENTO HORMONAL: No
ÚLTIMA MENSTRUACIÓN: hace 3 años
HIJOS: 1
MAMOGRAFÍA DIGITAL BILATERAL CRÁNEO-CAUDAL Y MEDIO LATERAL OBLÍCUAS
LAS MAMAS SON MUY DENSAS, LO QUE DISMINUYE LA SENSIBILIDAD MAMOGRÁFICA (MAMAS TIPO D).
EN AMBAS MAMAS IMPRESIONAN ALGUNAS OPACIDADES NODULARES OVALADAS, ISODENSAS Y DE MÁRGENES OSCURECIDOS DEBIDO A LA SUPERPOSICIÓN DE TEJIDO GLANDULAR MAMARIO, POR LO QUE REQUERIRÁN DE EVALUACIÓN ECOGRÁFICA COMPLEMENTARIA.
NO SE OBSERVAN CALCIFICACIONES SOSPECHOSAS.
SE EVIDENCIAN CALCIFICACIONES PUNTIFORMES AISLADAS EN AMBAS MAMAS.
LAS REGIONES PECTOAXILARES ABARCADAS SE PRESENTAN LIBRES.
CONCLUSIÓN:
- MAMAS DENSAS.
- OPACIDADES NODULARES DE NATURALEZA A DETERMINAR EN AMBAS MAMAS.
- CALCIFICACIONES CON CARACTERES BENIGNOS EN AMBAS MAMAS.
- BI-RADS 0 (Según la ACR). Requerirá de estudio complementario.
RECOMENDACIONES:
- SE SUGIERE ECOGRAFÍA MAMARIA PARA POSTERIOR RECATEGORIZACIÓN.